Edad: 68 años
Motivo del estudio: Control
Historia familiar: No
Tratamiento hormonal: T4
FUM: hace 24 años
Hijos: 2
MAMOGRAFÍA DIGITAL BILATERAL CRÁNEO-CAUDAL Y MEDIO LATERAL OBLÍCUAS
NO SE OBSERVAN ALTERACIONES CUTÁNEAS NI DEL MAMELÓN.
LAS MAMAS ESTÁN COMPUESTAS POR SECTORES DISPERSOS DE DENSIDAD FIBROGLANDULAR (MAMAS TIPO B).
EN LA UNIÓN DE CUADRANTES EXTERNOS, PLANO ANTERIOR DE LA MAMA DERECHA, IMPRESIONA UNA IMAGEN NODULAR OVALADA, ISODENSA Y DE MÁRGENES OSCURECIDOS, DE 6 MM DE DIÁMETRO MAYOR, YA VISUALIZADA EN ESTUDIO ANTERIOR DE FECHA 26-09-19 Y LA CUAL NO PRESENTA CAMBIOS SIGNIFICATIVOS.
NO SE OBSERVAN CALCIFICACIONES SOSPECHOSAS.
SE EVIDENCIAN CALCIFICACIONES VASCULARES INCIPIENTES Y PUNTIFORMES AISLADAS EN AMBAS MAMAS.
IMÁGENES NODULARES CON CARACTERES GANGLIONARES EN AMBAS REGIONES PECTOAXILARES.
CONCLUSIÓN:
- IMAGEN NODULAR DE NATURALEZA A DETERMINAR EN MAMA DERECHA.
- CALCIFICACIONES CON CARACTERES BENIGNOS EN AMBAS MAMAS.
- BI-RADS 0 (Según la ACR). Requerirá de estudio complementario.
RECOMENDACIONES:
- SE SUGIERE ECOGRAFÍA MAMARIA PARA POSTERIOR RECATEGORIZACIÓN.